EDAD: 60 años
MOTIVO: Control
HISTORIA FAMILIAR: No
TERAPIA HORMONAL: No
FUM: hace 15 años
HIJOS: 1

MAMOGRAFÍA DIGITAL BILATERAL CRÁNEO-CAUDAL Y MEDIO LATERAL OBLÍCUAS
LAS MAMAS SE PRESENTAN HETEROGÉNEAMENTE DENSAS QUE PODRÍA OCULTAR ALGUNOS NÓDULOS PEQUEÑOS (MAMAS TIPO C).-
EN EL CSE, PLANO MEDIO DE LA MAMA DERECHA, SE VISUALIZA UNA IMAGEN NODULAR OVALADA, ISODENSA Y DE MÁRGENES OSCURECIDOS, DE 17 MM DE DIÁMETRO MAYOR, LA CUAL REQUERIRÁ DE EVALUACIÓN ECOGRÁFICA COMPLEMENTARIA.-
NO SE OBSERVAN  CALCIFICACIONES SOSPECHOSAS.-
SE EVIDENCIAN CALCIFICACIONES PUNTIFORMES AISLADAS EN AMBAS MAMAS Y ALGUNAS REDONDEADAS EN LA MAMA DERECHA.-
IMÁGENES NODULARES VISUALIZADAS PARCIALMENTE, CON CARACTERES GANGLIONARES, EN AMBAS REGIONES PECTOAXILARES.-
CONCLUSIÓN:
- MAMAS CON ÁREAS DENSAS.-
- IMAGEN NODULAR DE NATURALEZA A DETERMINAR EN MAMA DERECHA.-
- CALCIFICACIONES CON CARACTERES BENIGNOS EN AMBAS MAMAS.-
- BI-RADS 0 (Según la ACR). Requerirá de estudio complementario.-
RECOMENDACIONES:
- SE SUGIERE ECOGRAFÍA MAMARIA PARA POSTERIOR RECATEGORIZACIÓN.-